Edad: 73 años
Indicación: Control
Antecedentes familiares: No
Tratamiento hormonal: No
Última menstruación: hace 22 años
Número de hijos: 5

MAMOGRAFÍA DIGITALIZADA BILATERAL CRÁNEO-CAUDAL Y MEDIO LATERAL OBLÍCUAS
No se observan alteraciones cutáneas ni del pezón.
Las mamas están compuestas por tejido adiposo casi en su totalidad (ACR tipo a).
En el CSE, plano medio de la mama derecha, se visualiza una pequeña imagen nodular ovalada, isodensa, circunscripta, de 5 mm de diámetro mayor, con caracteres de ganglio linfático intramamario.
Se evidencian calcificaciones vasculares en ambas mamas.
No se observan calcificaciones sospechosas de malignidad.
Imágenes nodulares con caracteres ganglionares, en la región pectoaxilar izquierda.
Sin cambios significativos con respecto a mamografía anterior.
CONCLUSIÓN:
- Imagen nodular con carácter de GLI en mama derecha.
- Calcificaciones con caracteres benignos en ambas mamas.
- BI-RADS ® 2 (según la ACR).
RECOMENDACIONES:
- Se sugiere control mamográfico anual.